Edad: 45 años
Indicación: Primer control mamográfico
Antecedentes familiares: No
Terapia hormonal: No
FUM: el mes pasado
Número de hijos: 2

MAMOGRAFÍA DIGITALIZADA BILATERAL CRÁNEO-CAUDAL Y MEDIO LATERAL OBLÍCUAS
No se observan alteraciones cutáneas ni del pezón.
Las mamas son muy densas, lo que disminuye la sensibilidad mamográfica (ACR tipo d).
Se evidencian calcificaciones puntiformes aisladas en ambas mamas y una calcificación redondeada en la mama derecha.
No se observan calcificaciones sospechosas de malignidad.
Imágenes nodulares con caracteres ganglionares, en ambas regiones pectoaxilares.
No se cuenta con estudios previos para informe comparativo.
CONCLUSIÓN:
- Mamas densas.
- Calcificaciones con caracteres benignos en ambas mamas.
- BI-RADS ® 2 (según la ACR).
RECOMENDACIONES:
- Se sugiere correlación con ecografía mamaria debido al patrón mamográfico.